EDAD: 77 años
MOTIVO DEL ESTUDIO: Control
HISTORIA FAMILIAR: No
TRATAMIENTO HORMONAL: No
ÚLTIMA MENSTRUACIÓN: hace 33 años
HIJOS: 9
MAMOGRAFÍA DIGITALIZADA BILATERAL CRÁNEO-CAUDAL Y MEDIO LATERAL OBLÍCUAS
NO SE OBSERVAN ALTERACIONES CUTÁNEAS NI DEL PEZÓN.
LAS MAMAS ESTÁN COMPUESTAS POR TEJIDO ADIPOSO CASI EN SU TOTALIDAD (MAMAS TIPO A).
EN LA UNIÓN DE CUADRANTES SUPERIORES, PLANO MEDIO DE LA MAMA DERECHA, SE VISUALIZA UNA IMAGEN NODULAR IRREGULAR, HIPERDENSA Y DE MÁRGEN ESPICULADO, DE 17 MM DE DIÁMETRO.
SE EVIDENCIAN CALCIFICACIONES VASCULARES EN AMBAS MAMAS Y LINEASLES GRUESAS CON CARACTERES DE CALCIFICACIONES DUCTALES EN LA MAMA DERECHA
IMÁGENES NODULARES CON CARACTERES GANGLIONARES EN AMBAS REGIONES PECTOAXILARES.
CONCLUSIÓN:
- IMAGEN NODULAR SOSPECHOSA EN MAMA DERECHA.
- BI-RADS 4C (Según la ACR).
RECOMENDACIONES:
- SE SUGIERE ECOGRAFÍA MAMARIA Y CARACTERIZACIÓN HISTOLÓGICA DE LA LESIÓN.